Edad: 46 años
Motivo del estudio: Antecedente de Cx de ambas mamas - Control
Historia familiar: Madre
Terapia hormonal: No
Última menstruación: hace 2 años
Número de hijos: 1

MAMOGRAFÍA DIGITAL BILATERAL CRÁNEO-CAUDAL Y MEDIO LATERAL OBLÍCUAS
NO SE OBSERVAN ALTERACIONES CUTÁNEAS NI DEL MAMELÓN.
LAS MAMAS ESTÁN COMPUESTAS POR TEJIDO ADIPOSO CASI EN SU TOTALIDAD (MAMAS TIPO A).
NO SE OBSERVAN CALCIFICACIONES SOSPECHOSAS.
EN AMBAS MAMAS SE VISUALIZAN VARIAS IMÁGENES NODULARES OVALADAS, ISODENSAS, CIRCUNSCRITAS, MÁS NUMEROSAS DEL LADO IZQUIERDO, QUE MIDEN ENTRE 3 Y 14 MM DE DIÁMETRO MAYOR, LAS CUALES REQUERIRÁN DE EVALUACIÓN ECOGRÁFICA COMPLEMENTARIA.
SE EVIDENCIAN CALCIFICACIONES VASCULARES EN AMBAS MAMAS.
SE EVIDENCIAN CALCIFICACIONES PUNTIFORMES AISLADAS EN AMBAS MAMAS.
IMÁGENES NODULARES CON CARACTERES GANGLIONARES EN AMBAS REGIONES PECTOAXILARES.
CONCLUSIÓN:
- IMÁGENES NODULARES DE NATURALEZA A DETERMINAR EN AMBAS MAMAS.
- CALCIFICACIONES CON CARACTERES BENIGNOS EN AMBAS MAMAS.
- BI-RADS 0 (Según la ACR). Requerirá de estudio complementario.
RECOMENDACIONES:
- SE SUGIERE ECOGRAFÍA MAMARIA PARA POSTERIOR RECATEGORIZACIÓN.